Edad: 44 años
Motivo: Control
Historia familiar: Abuela(s)
Tratamiento hormonal: T4
FUM: hace 4 meses
Hijos: 3

MAMOGRAFÍA DIGITAL BILATERAL CRÁNEO-CAUDAL Y MEDIO LATERAL OBLÍCUAS
NO SE OBSERVAN ALTERACIONES CUTÁNEAS NI DEL MAMELÓN.
LAS MAMAS ESTÁN COMPUESTAS POR SECTORES DISPERSOS DE DENSIDAD FIBROGLANDULAR (MAMAS TIPO B).
EN LA INCIDENCIA MLO, REGIÓN SUPERIOR, PLANO POSTERIOR DE LA MAMA IZQUIERDA, SE VISUALIZA UNA IMAGEN NODULAR OVALADA, ISODENSA, CIRCUNSCRITA, DE 6 MM DE DIÁMETRO MAYOR, CON CARACTERES DE GANGLIO LINFÁTICO INTRAMAMARIO.
NO SE OBSERVAN CALCIFICACIONES SOSPECHOSAS.
IMÁGENES NODULARES CON CARACTERES GANGLIONARES EN LA REGIÓN PECTOAXILAR DERECHA.
CONCLUSIÓN:
- IMAGEN NODULAR CON CARÁCTER DE GLI EN LA MAMA IZQUIERDA.
- BI-RADS 2 (Según la ACR).
RECOMENDACIONES:
- SE SUGIERE CORRELACIÓN CON ECOGRAFÍA MAMARIA Y CONTROL MAMOGRÁFICO ANUAL.